Edad: 46 años
Indicación: Cirugía de ambas mamas por nódulos
Antecedentes familiares: No
Terapia hormonal: No
Última menstruación: este mes
Número de hijos: 1
MAMOGRAFÍA DIGITAL BILATERAL CRÁNEO-CAUDAL Y MEDIO LATERAL OBLÍCUAS
Las mamas se presentan heterogéneamente densas que podrían ocultar algunos nódulos pequeños (ACR tipo c).
En ambas mamas impresionan algunas opacidades nodulares ovaladas, isodensas y de márgenes oscurecidos, que miden entre 4 y 11 mm de diámetro mayor.
No se visualizan calcificaciones sospechosas de malignidad.
Se evidencian calcificaciones redondeadas aisladas en ambas mamas.
Pequeña imagen nodular con carácter ganglionar, en la región pectoaxilar derecha.
En ambas regiones pectoaxilares impresiona estroma mamario escaso, compatible con mama supernumeraria Tipo IV (clasificación de Kajava).
No se cuenta con mamografía previa para informe comparativo.
IMPRESIÓN DIAGNÓSTICA Y VALORACIÓN:
-  Mamas con áreas densas.
-  Calcificaciones con caracteres benignos en ambas mamas.
-  Imagen sugerente de mama axilar bilateral.
- Opacidades nodulares en ambas mamas, las cuales, según ecografía previa, corresponden a nódulo sólido calcificado intraductal en mama derecha, ya biopsiado y formaciones quísticas en mama izquierda. BI-RADS ® 2 (según la ACR).
RECOMENDACIONES:
- Se sugiere control anual.